Edad: 71 años
Motivo del estudio: Paciente refiere cirugía de mama izquierda - Control
Antecedentes familiares: No
Terapia hormonal: No
FUM: hace 21 años
Número de hijos: 7
MAMOGRAFÍA DIGITAL BILATERAL CRÁNEO-CAUDAL Y MEDIO LATERAL OBLÍCUAS
NO SE OBSERVAN ALTERACIONES CUTÁNEAS NI DEL MAMELÓN.
LAS MAMAS ESTÁN COMPUESTAS POR TEJIDO ADIPOSO CASI EN SU TOTALIDAD (MAMAS TIPO A).
NO SE OBSERVAN CALCIFICACIONES SOSPECHOSAS.
SE EVIDENCIAN CALCIFICACIONES VASCULARES INCIPIENTES EN AMBAS MAMAS.
IMÁGENES NODULARES CON CARACTERES GANGLIONARES EN AMBAS REGIONES PECTOAXILARES.
SIN CAMBIOS SIGNIFICATIVOS CON RESEPCTO A MAMOGRAFÍA ANTERIOR REALIZADA EN FECHA 11-01-20 EN ESTE MISMO SERVICIO.
CONCLUSIÓN:
- CALCIFICACIONES CON CARACTERES BENIGNOS EN AMBAS MAMAS.
- BI-RADS 2 (Según la ACR).
RECOMENDACIONES:
- SE SUGIERE CONTROL MAMOGRÁFICO ANUAL.